Edad: 68 años
Motivo del estudio: Control
Historia familiar: Prima(s)
Tratamiento hormonal: No
FUM: hace 23 años
Número de hijos: 6

MAMOGRAFÍA DIGITAL BILATERAL CRÁNEO-CAUDAL Y MEDIO LATERAL OBLÍCUAS
NO SE OBSERVAN ALTERACIONES CUTÁNEAS NI DEL MAMELÓN.
LAS MAMAS ESTÁN COMPUESTAS POR SECTORES DISPERSOS DE DENSIDAD FIBROGLANDULAR (MAMAS TIPO B).
NO SE OBSERVAN CALCIFICACIONES SOSPECHOSAS.
SE VISUALIZAN CALCIFICACIONES VASCULARES INCIPIENTES Y PUNTIFORMES AISLADAS EN AMBAS MAMAS, LINEALES GRUESAS, ANULARES Y EN CÁSCARA DE HUEVO QUE SON CARÁCTERÍSTICAS DE LOS QUISTES OLEOSOS, EN LA MAMA IZQUIERDA.
IMÁGENES NODULARES CON CARACTERES GANGLIONARES EN AMBAS REGIONES PECTOAXILARES.
CONCLUSIÓN:
- CALCIFICACIONES CON CARACTERES BENIGNOS EN AMBAS MAMAS.
- BI-RADS 2 (Según la ACR).
RECOMENDACIONES:
- SE SUGIERE CONTROL MAMOGRÁFICO ANUAL.